Edad: 40 años
Motivo del estudio: Paciente refiere cirugía de mama derecha por nódulo en el 2016
Antecedentes familiares: Prima(s)
Terapia hormonal: Antic
FUM: este mes
Número de hijos: 2

MAMOGRAFÍA DIGITAL BILATERAL CRÁNEO-CAUDAL Y MEDIO LATERAL OBLÍCUAS
No se observan alteraciones cutáneas ni del pezón.
Las mamas son muy densas, lo que disminuye la sensibilidad mamográfica (tipo d).
En ambas mamas impresionan algunas opacidades nodulares ovaladas, isodensas y de márgenes oscurecidos, que miden entre 5 y 10 mm de diámetro mayor, ya evidenciadas en mamografía anterior.
No se observan calcificaciones sospechosas.
Imágenes nodulares con caracteres ganglionares, en ambas regiones pectoaxilares.
Observación: En ambas mamas se visualizan algunas imágenes densas puntiformes, las cuales corresponderían a defectos artefactuales.
CONCLUSIÓN:
- Mamas densas.
- Opacidades nodulares de naturaleza a determinar en ambas mamas.
- Bi-rads 0 (según la ACR). Requerirá de estudio complementario.
RECOMENDACIONES:
- se sugiere ecografía mamaria para posterior recategorización.